EDAD: 75 años
MOTIVO DEL ESTUDIO: Control
ANTECEDENTES FAMILIARES: No
TERAPIA HORMONAL: No
FUM: hace 25 años
MAMOGRAFÍA DIGITALIZADA BILATERAL CRÁNEO-CAUDAL Y MEDIO LATERAL OBLÍCUAS
NO SE OBSERVAN ALTERACIONES CUTÁNEAS NI DEL PEZÓN.
LAS MAMAS ESTÁN COMPUESTAS POR TEJIDO ADIPOSO CASI EN SU TOTALIDAD (MAMAS TIPO A).
NO SE OBSERVAN CALCIFICACIONES SOSPECHOSAS.
SE EVIDENCIAN CALCIFICACIONES VASCULARES INCIPIENTES EN AMBAS MAMAS, LINEALES GRUESAS EN LA MAMA IZQUIERDA Y ANULARES EN LA MAMA DERECHA.
LAS REGIONES PECTOAXILARES ABARCADAS SE PRESENTAN LIBRES.
CONCLUSIÓN:
- CALCIFICACIONES CON CARACTERES BENIGNOS EN AMBAS MAMAS.
- BI-RADS 2 (Según la ACR).
RECOMENDACIONES:
- SE SUGIERE CONTROLES SEGÚN CRITERIO DEL MÉDICO TRATANTE.